EDAD: 46 años
MOTIVO DEL ESTUDIO: Primer control mamográfico
ANTECEDENTES FAMILIARES: No
TRATAMIENTO HORMONAL: No
ÚLTIMA MENSTRUACIÓN: este mes
NÚMERO DE HIJOS: 4
MAMOGRAFÍA DIGITAL BILATERAL CRÁNEO-CAUDAL Y MEDIO LATERAL OBLÍCUAS
No se observan alteraciones cutáneas ni del pezón.
Las mamas están compuestas por sectores dispersos de densidad fibroglandular (ACR tipo b).
No se logra apreciar nódulos, asimetrías ni distorsión de la arquitectura parenquimatosa.
No se visualizan calcificaciones sospechosas de malignidad.
Se evidencian calcificaciones puntiformes aisladas en ambas mamas.
Imagen nodular con carácter ganglionar, en la región pectoaxilar izquierda.
No se cuenta con estudios anteriores para informe comparativo.
IMPRESIÓN DIAGNÓSTICA Y VALORACIÓN:
- Calcificaciones con caracteres benignos en ambas mamas.
- BI-RADS ® 2 (según la ACR).
RECOMENDACIONES:
- Se sugiere correlación con ecografía mamaria y control mamográfico anual.